Edad: 43 años
Motivo: Primer control mamográfico
Historia familiar: No
Tratamiento hormonal: No
Última menstruación: hace 2 meses
Hijos: 2

MAMOGRAFÍA DIGITALIZADA BILATERAL CRÁNEO-CAUDAL Y MEDIO LATERAL OBLÍCUAS
No se observan alteraciones cutáneas ni del pezón.
Las mamas son muy densas, lo que disminuye la sensibilidad mamográfica (tipo d).
En incidencias MLO, región superior, plano posterior de ambas mamas se visualizan áreas de mayor densidad, de aspecto nodular, las cuales requerirán de evaluación complementaria.
No se observan calcificaciones sospechosas.
Se evidencian calcificaciones puntiformes aisladas en ambas mamas.
Imágenes nodulares con caracteres ganglionares en ambas regiones pectoaxilares, las del lado izquierdo parcialmente visualizadas.
VALORACIÓN:
- BI-RADS ® 0 (según la ACR). Requerirá de estudio complementario.
RECOMENDACIONES:
- Se sugiere ecografía mamaria para posterior recategorización.